EDAD: 61 años
MOTIVO DEL ESTUDIO: Control
HISTORIA FAMILIAR: No
TRATAMIENTO HORMONAL: No
ÚLTIMA MENSTRUACIÓN: hace 15 años
HIJOS: 3

MAMOGRAFÍA DIGITALIZADA BILATERAL CRÁNEO-CAUDAL Y MEDIO LATERAL OBLÍCUAS
NO SE OBSERVAN ALTERACIONES CUTÁNEAS NI DEL MAMELÓN.
LAS MAMAS SE PRESENTAN HETEROGÉNEAMENTE DENSAS QUE PODRÍA OCULTAR ALGUNOS NÓDULOS PEQUEÑOS (MAMAS TIPO C).
EN LA INCIDENCIA MLO, REGIÓN SUPERIOR, PLANO MEDIO DE LA MAMA DERECHA, IMPRESIONA UN ÁREA DE ASIMETRÍA, LA CUAL PODRÍA CORRESPONDER A UNA SUPERPOSICIÓN ESTROMAL Y REQUERIRÁ DE EVALUACIÓN COMPLEMENTARIA.
NO SE OBSERVAN CALCIFICACIONES SOSPECHOSAS.
SE EVIDENCIAN CALCIFICACIONES VASCULARES INCIPIENTES Y REDONDEADAS AISLADAS EN AMBAS MAMAS.
IMÁGENES NODULARES CON CARACTERES GANGLIONARES EN AMBAS REGIONES PECTOAXILARES.
SIN CAMBIOS SIGNIFICATIVOS CON RESPECTO A MAMOGRAFÍA ANTERIOR REALIZADA EN FECHA 22-07-21 EN ESTE MISMO SERVICIO.
OBS: EN LAS INCIDENCIAS REALIZADAS DEL LADO IZQUIERDO, SE OBSERVAN MÚLTIPLES IMÁGENES DENSAS, LINEALES Y PUNTIFORMES, LAS CUALES CORRESPONDERÍAN A DEFECTOS ARTEFACTUALES.
CONCLUSIÓN:
- MAMAS CON ÁREAS DENSAS.
- ÁREA DE ASIMETRÍA EN MAMA DERECHA.
- CALCIFICACIONES CON CARACTERES BENIGNOS EN AMBAS MAMAS.
- BI-RADS 0 (Según la ACR). Requerirá de estudio complementario.
RECOMENDACIONES:
- SE SUGIERE ECOGRAFÍA MAMARIA PARA POSTERIOR RECATEGORIZACIÓN.